Edad: 50 años
Indicación: Control
Antecedentes familiares: No
Terapia hormonal: No
Última menstruación: hace 2 meses
Número de hijos: 3

MAMOGRAFÍA DIGITALIZADA BILATERAL CRÁNEO-CAUDAL Y MEDIO LATERAL OBLÍCUAS
No se observan alteraciones cutáneas ni del pezón.
Las mamas están compuestas por sectores dispersos de densidad fibroglandular (ACR tipo b).
En el CII, plano posterior de la mama derecha, impresiona una opacidad nodular ovalada, isodensa y de márgenes oscurecidos, de 9 mm de diámetro mayor.
En el CSE, plano medio de ambas mamas, se visualizan dos imágenes nodulares ovaladas, isodensas, circunscritas, la del lado derecho de 6 mm y la del izquierdo de 8 mm de diámetro mayor (¿ganglios linfáticos intramamarios?).
No se visualizan calcificaciones sospechosas de malignidad.
Las regiones pectoaxilares abarcadas se presentan libres.
No se cuenta con estudios previos para informe comparativo.
CONCLUSIÓN:
- Imágenes nodulares de naturaleza a determinar en ambas mamas.
- BI-RADS ® 0 (según la ACR). Requerirá de estudio complementario.
RECOMENDACIONES:
- Se sugiere ecografía mamaria para posterior recategorización.